EDAD: 59 años
INDICACIÓN: Control
ANTECEDENTES FAMILIARES: No
TERAPIA HORMONAL: No
ÚLTIMA MENSTRUACIÓN: hace 10 años
HIJOS: 4
MAMOGRAFÍA DIGITAL BILATERAL CRÁNEO-CAUDAL Y MEDIO LATERAL OBLÍCUAS
No se observan alteraciones cutáneas ni del mamelón.
Las mamas están compuestas por sectores dispersos de densidad fibroglandular (ACR tipo b).
En ambas mamas se visualizan algunas imágenes nodulares ovaladas, isodensas, circunscritas, que miden entre 4 y 10 mm de diámetro mayor, ya delimitadas en mamografía anterior.
Se evidencian calcificaciones vasculares incipientes en ambas mamas.
No se observan calcificaciones sospechosas.
Imagen nodular con carácter ganglionar, en la región pectoaxilar izquierda.
CONCLUSIÓN:
- Imágenes nodulares de naturaleza a determinar en ambas mamas.
- Calcificaciones con caracteres benignos en ambas mamas.
- BI-RADS 0 (Según la ACR). Requerirá de estudio complementario.
RECOMENDACIONES:
- Se sugiere ecografía mamaria para posterior recategorización.